Edad: 66 años
Indicación: Control
Historia familiar: No
Terapia hormonal: No
Última menstruación: hace 21 años
Hijos: 2
MAMOGRAFÍA DIGITALIZADA BILATERAL CRÁNEO-CAUDAL Y MEDIO LATERAL OBLÍCUAS
No se observan alteraciones cutáneas ni del pezón.
Las mamas están compuestas por sectores dispersos de densidad fibroglandular (ACR tipo b).
En el CSE, plano medio de la mama izquierda, se observa una imagen nodular ovalada, isodensa, circunscripta, de 6 mm de diámetro mayor, con caracteres de ganglio linfático intramamario.
Se evidencian calcificaciones vasculares incipientes en ambas mamas.
No se visualizan calcificaciones sospechosas de malignidad.
Imágenes nodulares con caracteres ganglionares, en ambas regiones pectoaxilares.
Sin cambios significativos con respecto a mamografías anteriores.
IMPRESIÓN DIAGNÓSTICA Y VALORACIÓN:
- Imagen nodular con carácter de GLI en la mama izquierda.
- Calcificaciones con caracteres benignos en ambas mamas.
- BI-RADS ® 2 (según la ACR).
RECOMENDACIONES:
- Se sugiere control mamográfico anual.